Edad: 50 años
Motivo del estudio: Control
Antecedentes familiares: No
Terapia hormonal: No
Última menstruación: hace 12 años
Hijos: 2

MAMOGRAFÍA DIGITAL BILATERAL CRÁNEO-CAUDAL Y MEDIO LATERAL OBLÍCUAS
NO SE OBSERVAN ALTERACIONES CUTÁNEAS NI DEL MAMELÓN.-
LAS MAMAS ESTÁN COMPUESTAS POR SECTORES DISPERSOS DE DENSIDAD FIBROGLANDULAR (MAMAS TIPO B).-
EN LA INCIDENCIA MLO, REGIÓN SUPERIOR, PLANO POSTERIOR DE LA MAMA IZQUIERDA, SE VISUALIZAN DOS IMÁGENES NODULARES OVALADAS, ISODENSAS, CIRCUSNCRITAS, DE 3 Y 5 MM DE DIÁMETRO MAYOR, CON CARACTERES DE GANGLIOS LINFÁTICOS INTRAMAMARIOS.-
NO SE OBSERVAN CALCIFICACIONES SOSPECHOSAS.-
SE EVIDENCIAN CALCIFICACIONES PUNTIFORMES AISLADAS EN AMBAS MAMAS.
IMÁGENES NODULARES CON CARACTERES GANGLIONARES EN AMBAS REGIONES PECTOAXILARES.-
CONCLUSIÓN:
- IMÁGENES NODULARES CON CARACTERES DE GLI EN MAMA IZQUIERDA.-
- CALCIFICACIONES CON CARACTERES BENIGNOS EN AMBAS MAMAS.-
- BI-RADS 2 (Según la ACR).
RECOMENDACIONES:
- SE SUGIERE CONTROL ANUAL.